EDAD: 46 años
MOTIVO DEL ESTUDIO: Control
ANTECEDENTES FAMILIARES: No
TERAPIA HORMONAL: No
FUM: hace 2 años
HIJOS: 3
MAMOGRAFÍA DIGITAL BILATERAL CRÁNEO-CAUDAL Y MEDIO LATERAL OBLÍCUAS
NO SE OBSERVAN ALTERACIONES CUTÁNEAS NI DEL MAMELÓN.
LAS MAMAS SE PRESENTAN HETEROGÉNEAMENTE DENSAS QUE PODRÍA OCULTAR ALGUNOS NÓDULOS PEQUEÑOS (MAMAS TIPO C).
EN AMBAS MAMAS SE VISUALIZAN ALGUNAS IMÁGENES NODULARES OVALADAS, ISODENSAS, ALGUNAS CIRCUNSCRITAS Y OTRAS DE MÁRGENES OSCURECIDOS, QUE MIDEN ENTRE 4 Y 8 MM DE DIÁMETRO MAYOR.
NO SE OBSERVAN CALCIFICACIONES SOSPECHOSAS.
SE EVIDENCIAN CALCIFICACIONES REDONDEADAS Y PUNTIFORMES AISLADAS EN AMBAS MAMAS.
IMÁGENES NODULARES CON CARACTERES GANGLIONARES EN AMBAS REGIONES PECTOAXILARES, LA DEL LADO IZQUIERDO PARCIALMENTE VISUALIZADA.
SIN CAMBIOS SIGNIFICATIVOS CON RESPECTO A MAMOGRAFÍA ANTERIOR REALIZADA EL 18-12-19 EN ESTE MISMO SERVICIO.
CONCLUSIÓN:
- MAMAS CON ÁREAS DENSAS.
- CALCIFICACIONES CON CARACTERES BENIGNOS EN AMBAS MAMAS.
- IMÁGENES NODULARES EN AMBAS MAMAS, LAS CUALES SEGÚN ECOGRAFÍA MAMARIA REALIZADA EN FECHA 02-01-20 CORRESPONDERÍAN A FORMACIONES QUÍSTICAS. BI-RADS 2 (Según la ACR).
RECOMENDACIONES:
- SE SUGIERE CORRELACIÓN CON ECOGRAFÍA MAMARIA ACTUALIZADA Y CONTROL MAMOGRÁFICO ANUAL.